Edad: 40 años
Motivo del estudio: Control
Historia familiar: No
Tratamiento hormonal: Mirena
Hijos: 2

MAMOGRAFÍA DIGITALIZADA BILATERAL CRÁNEO-CAUDAL Y MEDIO LATERAL OBLÍCUAS
No se observan alteraciones cutáneas ni del pezón.
Las mamas son muy densas, lo que disminuye la sensibilidad mamográfica (ACR tipo d).
En ambas mamas impresionan algunas áreas de asimetrías, de aspecto nodular, las cuales requerirán de evaluación complementaria.
No se observan calcificaciones sospechosas de malignidad.
Las regiones pectoaxilares abarcadas se presentan libres.
No se cuenta con estudios previos para informe comparativo.
CONCLUSIÓN Y VALORACIÓN:
- Mamas densas.
- Asimetrías nodulares bilaterales.
- BI-RADS ® 0 (según la ACR). Requerirá de estudio complementario.
RECOMENDACIONES:
- Se sugiere ecografía mamaria para posterior recategorización.